Edad: 43 años
Motivo: Prótesis mamaria bilateral - Control
Historia familiar: Tía(s)
Terapia hormonal: No
FUM: el mes pasado
Hijos: 0

MAMOGRAFÍA DIGITAL BILATERAL CRÁNEO-CAUDAL Y MEDIO LATERAL OBLÍCUAS E INCIDENCIAS DE EKLUND
Mamas con prótesis de ubicación retroglandular.
Las mamas son heterogéneamente densas, que podrían ocultar algunos nódulos pequeños (mamas tipo c).
Los implantes se presentan íntegros sin deformaciones ni desplazamientos.
No se observan calcificaciones sospechosas.
Se visualizan calcificaciones puntiformes aisladas en ambas mamas y una anular en la mama izquierda.
Imágenes nodulares con caracteres ganglionares, en la región pectoaxilar izquierda.
Sin cambios significativos con respecto a mamografías anteriores realizadas en el 2020 y 2021 en este mismo servicio.
CONCLUSIÓN:
-   MAMAS CON PROTESIS.
-   MAMAS CON ÁREAS DENSAS.
-   CALCIFICACIONES CON CARACTERES BENIGNOS EN AMBAS MAMAS.
-  BI-RADS 2 (Según la ACR).
RECOMENDACIONES:
- SUERIMOS CORRELACIÓN CON ECOGRAFÍA MAMARIA Y CONTROLES SEGÚN CRITERIO DEL MÉDICO TRATANTE.